Edad: 79 años
Motivo del estudio: Primer control mamográfico
Antecedentes familiares: No
Tratamiento hormonal: No
FUM: hace 34 años
Hijos: 2

MAMOGRAFÍA DIGITAL BILATERAL CRÁNEO-CAUDAL Y MEDIO LATERAL OBLÍCUAS
NO SE OBSERVAN ALTERACIONES CUTÁNEAS NI DEL MAMELÓN.
LAS MAMAS ESTÁN COMPUESTAS POR TEJIDO ADIPOSO CASI EN SU TOTALIDAD (MAMAS TIPO A).
NO SE OBSERVAN CALCIFICACIONES SOSPECHOSAS.
SE EVIDENCIAN CALCIFICACIONES VASCULARES INCIPIENTES Y PUNTIFORMES AISLADAS EN AMBAS MAMAS Y UNA GROSERA EN LA MAMA DERECHA.
IMÁGENES NODULARES CON CARACTERES GANGLIONARES EN AMBAS REGIONES PECTOAXILARES.
CONCLUSIÓN:
- CALCIFICACIONES CON CARACTERES BENIGNOS EN AMBAS MAMAS.
- BI-RADS 2 (Según la ACR).
RECOMENDACIONES:
- SE SUGIERE CONTROL MAMOGRÁFICO ANUAL.